Edad: 50 años
Motivo del estudio: Control
Historia familiar: No
Terapia hormonal: No
Última menstruación: hace 3 años
Número de hijos: 0
MAMOGRAFÍA DIGITALIZADA BILATERAL CRÁNEO-CAUDAL Y MEDIO LATERAL OBLÍCUAS
No se observan alteraciones cutáneas ni del pezón.
Las mamas se presentan heterogéneamente densas que podrían ocultar algunos nódulos pequeños (ACR tipo c).
En ambas mamas impresionan algunas opacidades nodulares ovaladas, isodensas y de márgenes oscurecidos, que miden entre 3 y 6 mm de diámetro mayor, ya descritas en mamografía anterior.
En la incidencia MLO, región superior, plano posterior de la mama izquierda, se visualizan dos imágenes nodulares ovaladas, isodensas, circunscritas, de 4 y 5 mm de diámetro mayor, con caracteres de ganglios linfáticos intramamarios.
No se observan calcificaciones sospechosas de malignidad.
Se evidencian calcificaciones puntiformes aisladas en ambas mamas.
Imágenes nodulares con caracteres ganglionares en ambas regiones pectoaxilares.
Ecografía mamaria previa informa mamas ecográficamente normales.
CONCLUSIÓN:
- Mamas con áreas densas.
- Opacidades nodulares en ambas mamas, sin traducción ecográfica.
- Imágenes nodulares con caracteres de GLI en la mama izquierda.
- Calcificaciones con caracteres benignos en ambas mamas.
- BI-RADS ® 2 (según la ACR).
RECOMENDACIONES:
- Se sugiere control anual.